EDAD: 49 años
INDICACIÓN: Control
ANTECEDENTES FAMILIARES: No
TERAPIA HORMONAL: No
FUM: hace 3 años
HIJOS: 4

MAMOGRAFÍA DIGITALIZADA BILATERAL CRÁNEO-CAUDAL Y MEDIO LATERAL OBLÍCUAS
No se observan alteraciones cutáneas ni del pezón.
Las mamas están compuestas por tejido adiposo casi en su totalidad (ACR tipo a).
No se logra apreciar nódulos, asimetrías ni distorsión de la arquitectura parenquimatosa.
No se visualizan calcificaciones sospechosas de malignidad.
Se evidencian calcificaciones anulares en ambas mamas, más numerosas del lado derecho.
Imágenes nodulares con caracteres ganglionares en ambas regiones pectoaxilares.
No se cuenta con estudios previos para informe comparativo.
CONCLUSIÓN Y VALORACIÓN:
- Calcificaciones con caracteres benignos en ambas mamas.
- BI-RADS ® 2 (según la ACR).
RECOMENDACIONES:
- Se sugiere control mamográfico anual.